EDAD: 58 años
MOTIVO DEL ESTUDIO: Primer control mamográfico
HISTORIA FAMILIAR: Hermana(s)
TRATAMIENTO HORMONAL: No
ÚLTIMA MENSTRUACIÓN: hace 2 meses
HIJOS: 8

MAMOGRAFÍA DIGITALIZADA BILATERAL CRÁNEO-CAUDAL Y MEDIO LATERAL OBLÍCUAS
No se observan alteraciones cutáneas ni del pezón.
Las mamas están compuestas por sectores dispersos de densidad fibroglandular (ACR tipo b).
No se logra apreciar nódulos, asimetrías ni distorsión de la arquitectura parenquimatosa.
Se evidencian calcificaciones vasculares incipientes en ambas mamas.
No se visualizan calcificaciones sospechosas de malignidad.
Imágenes nodulares con caracteres ganglionares en ambas regiones pectoaxilares.
No se cuenta con estudios anteriores para informe comparativo.
CONCLUSIÓN Y VALORACIÓN:
- Calcificaciones con caracteres benignos en ambas mamas.
- BI-RADS ® 2 (según la ACR).
RECOMENDACIONES:
- Se sugiere control mamográfico anual.